Edad: 36 años
Indicación: Primer control mamográfico
Antecedentes familiares: Madre
Terapia hormonal: No
FUM: el mes pasado
Hijos: 1

MAMOGRAFÍA DIGITALIZADA BILATERAL CRÁNEO-CAUDAL Y MEDIO LATERAL OBLÍCUAS
NO SE OBSERVAN ALTERACIONES CUTÁNEAS NI DEL MAMELÓN.
LAS MAMAS SON MUY DENSAS, LO QUE DISMINUYE LA SENSIBILIDAD MAMOGRÁFICA (MAMAS TIPO D).
NO SE OBSERVAN CALCIFICACIONES SOSPECHOSAS.
SE VISUALIZAN CALCIFICACIONES PUNTIFORMES AISLADAS EN AMBAS MAMAS.
LAS REGIONES PECTOAXILARES ABARCADAS SE PRESENTAN LIBRES.
CONCLUSIÓN:
- MAMAS DENSAS.
- CALCIFICACIONES CON CARACTERES BENIGNOS EN AMBAS MAMAS.
- BI-RADS 2 (Según la ACR).
RECOMENDACIONES:
- SE SUGIERE ECOGRAFÍA MAMARIA DEBIDO AL PATRÓN MAMOGRÁFICO.